EDAD: 46 años
INDICACIÓN: Control
HISTORIA FAMILIAR: No
TRATAMIENTO HORMONAL: T4
FUM: el mes pasado
NÚMERO DE HIJOS: 2

MAMOGRAFÍA DIGITAL BILATERAL CRÁNEO-CAUDAL Y MEDIO LATERAL OBLÍCUAS
NO SE OBSERVAN ALTERACIONES CUTÁNEAS NI DEL MAMELÓN.
LAS MAMAS SE PRESENTAN HETEROGÉNEAMENTE DENSAS QUE PODRÍA OCULTAR ALGUNOS NÓDULOS PEQUEÑOS (MAMAS TIPO C).
EN EL CSE, PLANO POSTERIOR DE AMBAS MAMAS, SE VISUALIZAN DOS IMÁGENES NODULARES OVALADAS, ISODENSAS, CIRCUNSCRITAS, LA DEL LADO DERECHO MIDE 6 MM Y LA DEL IZQUIERDO 5 MM DE DIÁMETRO MAYOR, CON CARACTERES DE GANGLIOS LINFÁTICOS INTRAMAMARIOS.
NO SE OBSERVAN CALCIFICACIONES SOSPECHOSAS.
IMÁGENES NODULARES CON CARACTERES GANGLIONARES EN AMBAS REGIONES PECTOAXILARES.
SIN CAMBIOS SIGNIFICATIVOS CON RESPECTO A MAMOGRAFÍAS ANTERIORES.
CONCLUSIÓN:
- MAMAS CON ÁREAS DENSAS.
- IMÁGENES NODULARES CON CARACTERES DE GLI EN AMBAS MAMAS.
- BI-RADS 2 (Según la ACR).
RECOMENDACIONES:
- SE SUGIERE CORRELACIÓN CON ECOGRAFÍA MAMARIA DEBIDO AL PATRÓN MAMOGRÁFICO.